Edad: 43 años
Indicación: Primer control mamográfico
Historia familiar: No
Terapia hormonal: ACI
FUM: este mes
Número de hijos: 2

MAMOGRAFÍA DIGITALIZADA BILATERAL CRÁNEO-CAUDAL Y MEDIO LATERAL OBLÍCUAS
No se observan alteraciones cutáneas ni del pezón.
Las mamas están compuestas por sectores dispersos de densidad fibroglandular (ACR tipo b).
En ambas mamas impresionan varias opacidades nodulares ovaladas, isodensas, algunas circunscritas y otras de márgenes oscurecidos, que miden entre 3 y 8 mm de diámetro mayor.
Se evidencian calcificaciones puntiformes aisladas en ambas mamas.
No se visualizan calcificaciones sospechosas de malignidad.
Imágenes nodulares con caracteres ganglionares en ambas regiones pectoaxilares.
No se cuenta con estudios anteriores para informe comparativo.
CONCLUSIÓN Y VALORACIÓN:
- Opacidades nodulares de naturaleza a determinar en ambas mamas.
- Calcificaciones con caracteres benignos en ambas mamas.
- BI-RADS ® 0 (según la ACR). Requerirá de estudio complementario.
RECOMENDACIONES:
- Se sugiere ecografía mamaria para posterior recategorización.